Edad: 50 años
Motivo del estudio: Primer control mamográfico
Antecedentes familiares: No
Terapia hormonal: No
FUM: este mes
Hijos: 6

MAMOGRAFÍA DIGITALIZADA BILATERAL CRÁNEO-CAUDAL Y MEDIO LATERAL OBLÍCUAS
No se observan alteraciones cutáneas ni del pezón.
Las mamas están compuestas por tejido adiposo casi en su totalidad (ACR tipo a).
En el CSE, plano medio de la mama izquierda, se visualiza una imagen nodular redondeada, isodensa, circunscripta, de 5 mm de diámetro, con caracteres de ganglio linfático intramamario.
Se evidencian calcificaciones vasculares incipientes en ambas mamas.
No se visualizan calcificaciones sospechosas de malignidad.
Las regiones pectoaxilares abarcadas se presentan libres.
No se cuenta con estudios previos para informe comparativo.
CONCLUSIÓN Y VALORACIÓN:
- Imagen nodular con carácter de GLI en mama derecha.
- Calcificaciones con caracteres benignos en ambas mamas.
- BI-RADS ® 2 (según la ACR).
RECOMENDACIONES:
- Se sugiere control mamográfico anual.